EDAD: 45 años
MOTIVO: Control
HISTORIA FAMILIAR: Madre
TERAPIA HORMONAL: No
ÚLTIMA MENSTRUACIÓN: este mes
NÚMERO DE HIJOS: 2

MAMOGRAFÍA DIGITALIZADA BILATERAL CRÁNEO-CAUDAL Y MEDIO LATERAL OBLÍCUAS
No se observan alteraciones cutáneas ni del pezón.
Las mamas están compuestas por sectores dispersos de densidad fibroglandular (mamas tipo b).
En el CSE, plano medio de la mama derecha, impresiona un área de asimetría focal, ya visualizada en mamografía anterior, y la cual podría corresponder a una superposición estromal.
No se observan calcificaciones sospechosas.
Se evidencian calcificaciones redondeadas aisladas en ambas mamas.
Imágenes nodulares con caracteres ganglionares, en ambas regiones pectoaxilares.
CONCLUSIÓN:
- Área de asimetría focal en mama derecha, sin cambios.
- Calcificaciones con caracteres benignos en ambas mamas.
- Bi-rads 2 (según la ACR).
RECOMENDACIONES:
- Se sugiere correlación con ecografía mamaria y control mamográfico anual.